Edad: 49 años
Motivo del estudio: Control
Antecedentes familiares: No
Tratamiento hormonal: No
Última menstruación: hace 2 años
Hijos: 2

MAMOGRAFÍA DIGITALIZADA BILATERAL CRÁNEO-CAUDAL Y MEDIO LATERAL OBLÍCUAS
No se observan alteraciones cutáneas ni del pezón.
Las mamas están compuestas por tejido adiposo casi en su totalidad (ACR tipo a).
No se visualizan calcificaciones sospechosas de malignidad.
Se evidencian calcificaciones redondeadas aisladas en ambas mamas.
Las regiones pectoaxilares abarcadas se presentan libres.
Regiones pectoaxilares prominentes, a expensas de tejido adiposo.
No se cuenta con estudios previos para informe comparativo.
CONCLUSIÓN:
- Calcificaciones con caracteres benignos en ambas mamas.
- BI-RADS ® 2 (según la ACR).
RECOMENDACIONES:
- Se sugiere control mamográfico anual.